Edad: 51 años
Indicación: Control
Antecedentes familiares: No
Terapia hormonal: No
FUM: hace 2 años
Número de hijos: 1
MAMOGRAFÍA DIGITAL BILATERAL CRÁNEO-CAUDAL Y MEDIO LATERAL OBLÍCUAS
NO SE OBSERVAN ALTERACIONES CUTÁNEAS NI DEL MAMELÓN.
LAS MAMAS ESTÁN COMPUESTAS POR SECTORES DISPERSOS DE DENSIDAD FIBROGLANDULAR (MAMAS TIPO B).
EN EL CSE, PLANO MEDIO DE LA MAMA IZQUIERDA, SE VISUALIZA UN ÁREA DE ASIMETRÍA FOCAL, LA CUAL PODRÍA CORRESPONDER A UNA SUPERPOSICIÓN ESTROMAL.
NO SE OBSERVAN CALCIFICACIONES SOSPECHOSAS.
SE EVIDENCIAN CALCIFICACIONES PUNTIFORMES AISLADAS EN AMBAS MAMAS.
IMÁGENES NODULARES CON CARACTERES GANGLIONARES EN AMBAS REGIONES PECTOAXILARES.
CONCLUSIÓN:
- CALCIFICACIONES CON CARACTERES BENIGNOS EN AMBAS MAMAS.
- ÁREA DE ASIMETRÍA FOCAL EN MAMA IZQUIERDA, SIN CAMBIOS CON RESPECTO A MAMOGRAFÍA ANTERIOR REALIZADA EL 16-01-19.
- BI-RADS 0 (Según la ACR). Requerirá de estudio complementario.
RECOMENDACIONES:
- SE SUGIERE ECOGRAFÍA MAMARIA PARA POSTERIOR RECATEGORIZACIÓN.